EDAD: 48 años
MOTIVO DEL ESTUDIO: Control
HISTORIA FAMILIAR: Abuela(s)
TERAPIA HORMONAL: No
FUM: el mes pasado
MAMOGRAFÍA DIGITAL BILATERAL CRÁNEO-CAUDAL Y MEDIO LATERAL OBLÍCUAS
No se observan alteraciones cutáneas ni del pezón.
Las mamas están compuestas por sectores dispersos de densidad fibroglandular (ACR tipo b).
En el CSI, plano posterior de la mama derecha, impresiona una opacidad nodular ovalada, isodensa y de márgenes oscurecidos, de aproximadamente 10 mm de diámetro mayor, la cual requerirá de evaluación ecográfica complementaria.
No se visualizan calcificaciones sospechosas de malignidad.
Se evidencian calcificaciones redondeadas aisladas en ambas mamas.
Las regiones pectoaxilares abarcadas se presentan libres.
No se cuenta con estudios anteriores para informe comparativo.
IMPRESIÓN DIAGNÓSTICA Y VALORACIÓN:
- Opacidad nodular de naturaleza a determinar en la mama derecha.
- Calcificaciones con caracteres benignos en ambas mamas.
- BI-RADS ® 0 (según la ACR).
RECOMENDACIONES:
- Se sugiere ecografía mamaria para posterior recategorización.